EDAD: 45 años
MOTIVO DEL ESTUDIO: Primer control mamográfico
ANTECEDENTES FAMILIARES: No
TRATAMIENTO HORMONAL: ACI
FUM: hace 3 meses
HIJOS: 4
MAMOGRAFÍA DIGITALIZADA BILATERAL CRÁNEO-CAUDAL Y MEDIO LATERAL OBLÍCUAS
No se observan alteraciones cutáneas ni del pezón.
Las mamas son muy densas, lo que disminuye la sensibilidad mamográfica (ACR tipo d).
No se observan calcificaciones sospechosas.
Se visualizan calcificaciones puntiformes aisladas en ambas mamas.
En ambas regiones pectoaxilar impresiona estroma mamario escaso, compatible con mama supernumeraria Tipo IV (clasificación de Kajava).
Imágenes nodulares visualizados parcialmente, con caracteres ganglionares, en ambas regiones pectoaxilares.
CONCLUSIÓN:
- Mamas densas.
- Calcificaciones con caracteres benignos en ambas mamas.
- Imagen sugerente de mama axilar bilateral.
- BI-RADS ® 2 (según la ACR).
RECOMENDACIONES:
- Se sugiere ecografía mamaria debido al patrón mamográfico.